Edad: 63 años
Motivo: Control
Antecedentes familiares: No
Terapia hormonal: No
Última menstruación: hace 28 años
Número de hijos: 2

MAMOGRAFÍA DIGITAL BILATERAL CRÁNEO-CAUDAL Y MEDIO LATERAL OBLÍCUAS
NO SE OBSERVAN ALTERACIONES CUTÁNEAS NI DEL MAMELÓN.
LAS MAMAS ESTÁN COMPUESTAS POR TEJIDO ADIPOSO CASI EN SU TOTALIDAD, OBSERVÁNDOSE RESTOS DE TEJIDO GLANDULAR EN AMBAS REGIONES RETROAREOLARES (MAMAS TIPO A).
NO SE OBSERVAN CALCIFICACIONES SOSPECHOSAS.
SE EVIDENCIAN CALCIFICACIONES VASCULARES EN AMBAS MAMAS.
SE VISUALIZAN CALCIFICACIONES PUNTIFORMES AISLADAS EN AMBAS MAMAS, LINEALES GRUESAS EN LA MAMA DERECHA UNA ANULAR EN LA MAMA IZQUIERDA.
IMÁGENES NODULARES VISUALIZADAS PARCIALMENTE, CON CARACTERES GANGLIONARES, EN LA REGIÓN PECTOAXILAR IZQUIERDA.
SIN CAMBIOS SIGNIFICATIVOS CON RESPECTO A MAMOGRAFÍA ANTERIOR REALIZADA EL 20-12-19.
CONCLUSIÓN:
- CALCIFICACIONES CON CARACTERES BENIGNOS EN AMBAS MAMAS.
- BI-RADS 2 (Según la ACR).
RECOMENDACIONES:
- SE SUGIERE CONTROL MAMOGRÁFICO ANUAL.